Edad: 53 años
Motivo del estudio: Control
Antecedentes familiares: No
Terapia hormonal: No
Última menstruación: hace 4 años
Hijos: 2
MAMOGRAFÍA DIGITALIZADA BILATERAL CRÁNEO-CAUDAL Y MEDIO LATERAL OBLÍCUAS
No se observan alteraciones cutáneas ni del pezón.
Las mamas están compuestas por tejido adiposo casi en su totalidad, observándose restos de tejido glandular en ambas regiones retroareolares (ACR tipo a).
No se visualizan calcificaciones sospechosas de malignidad.
Se evidencian calcificaciones redondeadas aisladas en ambas mamas.
Las regiones pectoaxilares abarcadas se presentan libres.
Sin cambios significativos con respecto a mamografía anterior.
CONCLUSIÓN Y VALORACIÓN:
- Calcificaciones con caracteres benignos en ambas mamas.
- BI-RADS ® 2 (según la ACR).
RECOMENDACIONES:
- Se sugiere control anual.